Edad: 49 años
Motivo del estudio: Nódulos mamarios bilaterales
Antecedentes familiares: No
Tratamiento hormonal: No
FUM: hace 6 meses
Número de hijos: 2

MAMOGRAFÍA DIGITALIZADA BILATERAL CRÁNEO-CAUDAL Y MEDIO LATERAL OBLÍCUAS
No se observan alteraciones cutáneas ni del pezón.
Las mamas se presentan heterogéneamente densas que podría ocultar algunos nódulos pequeños (ACR tipo c).
En ambas mamas se visualizan algunas imágenes nodulares ovaladas, isodensas y de márgenes oscurecidos, que miden entre 6 y 18 mm de diámetro mayor, ya delimitadas en mamografía anterior.
Se evidencian calcificaciones anulares aisladas en ambas mamas.
No se visualizan calcificaciones sospechosas de malignidad.
Imágenes nodulares con caracteres ganglionares, en ambas regiones pectoaxilares.
En ambas regiones pectoaxilares impresiona estroma mamario, compatible con mama supernumeraria Tipo IV (clasificación de Kajava).
IMPRESIÓN DIAGNÓSTICA Y VALORACIÓN:
- Mamas con áreas densas.
- Imágenes nodulares en ambas mamas, las cuales, según última ecografía mamaria con la que contamos, corresponderían a formaciones quísticas y a nódulos sólidos, uno de ellos, ubicado en la mama derecha, ya biopsiado.
- Calcificaciones con caracteres benignos en ambas mamas.
- Imagen sugerente de mama axilar bilateral.
Biopsia Trucut de nódulo de mama derecha de fecha 25-11-22 informa fibroadenoma mamario.
- BI-RADS ® 3 (según la ACR).
RECOMENDACIONES:
- Se sugiere control semestral.